EDAD: 49 años
MOTIVO: Control
HISTORIA FAMILIAR: No
TERAPIA HORMONAL: T4
FUM: hace 7 años
HIJOS: 0

MAMOGRAFÍA DIGITAL BILATERAL CRÁNEO-CAUDAL Y MEDIO LATERAL OBLÍCUAS
NO SE OBSERVAN ALTERACIONES CUTÁNEAS NI DEL PEZÓN.
LAS MAMAS ESTÁN COMPUESTAS POR SECTORES DISPERSOS DE DENSIDAD FIBROGLANDULAR, OBSERVÁNDOSE MAYOR CONFLUENCIA ESTROMAL EN AMBAS REGIONES RETROAREOLARES (MAMAS TIPO B).
EN LA INCIDENCIA MLO, REGIÓN SUPERIOR, PLANO POSTERIOR DE LA MAMA IZQUIERDA, SE VISUALIZA UNA IMAGEN NODULAR OVALADA, ISODENSA, CIRCUNSCRITA, DE 6 MM DE DIÁMETRO MAYOR, CON CARACTERES DE GANGLIO LINFÁTICO INTRAMAMARIO.
NO SE OBSERVAN CALCIFICACIONES SOSPECHOSAS.
SE VISUALIZAN CALCIFICACIONES PUNTIFORMES AISLADAS EN AMBAS MAMAS.
IMÁGENES NODULARES CON CARACTERES GANGLIONARES EN LA REGIÓN PECTOAXILAR IZQUIERDA.
SIN CAMBIOS SIGNIFICATIVOS CON RESPECTO A MAMOGRAFÍA ANTERIOR.
ECOGRAFÍA MAMARIA PREVIA INFORMA ESTUDIO DENTRO DE LOS PARÁMETROS NORMALES.
CONCLUSIÓN:
- IMAGEN NODULAR CON CARÁCTER DE GLI EN MAMA IZQUIERDA.
- CALCIFICACIONES CON CARACTERES BENIGNOS EN AMBAS MAMAS.
- BI-RADS 2 (Según la ACR).
RECOMENDACIONES:
- SE SUGIERE CONTROL MAMOGRÁFICA ANUAL.